Edad: 59 años
Indicación: Mastodinia
Antecedentes familiares: No
Tratamiento hormonal: No
FUM: hace 11 años
Número de hijos: 4
MAMOGRAFÍA DIGITALIZADA BILATERAL CRÁNEO-CAUDAL Y MEDIO LATERAL OBLÍCUAS
No se observan alteraciones cutáneas ni del pezón.
Las mamas están compuestas por tejido adiposo casi en su totalidad (ACR tipo a).
En el CSE, plano medio de la mama derecha, se visualiza una pequeña imagen nodular redondeada, isodensa, circunscripta, de 4 mm de diámetro, con caracteres de ganglio linfático intramamario.
Se evidencian calcificaciones vasculares incipientes en ambas mamas.
No se observan calcificaciones sospechosas de malignidad.
Las regiones pectoaxilares abarcadas se presentan libres.
No se cuenta con estudios previos para informe comparativo.
CONCLUSIÓN Y VALORACIÓN:
- Imagen nodular con carácter de GLI en mama derecha.
- Calcificaciones con caracteres benignos en ambas mamas.
- BI-RADS ® 2 (según la ACR).
RECOMENDACIONES:
- Se sugiere control mamográfico anual.